Edad: 46 años
Indicación: Control
Historia familiar: Tía(s)
Tratamiento hormonal: No
Última menstruación: este mes
Número de hijos: 2
MAMOGRAFÍA DIGITAL BILATERAL CRÁNEO-CAUDAL Y MEDIO LATERAL OBLÍCUAS
NO SE OBSERVAN ALTERACIONES CUTÁNEAS NI DEL MAMELÓN.-
LAS MAMAS SE PRESENTAN HETEROGÉNEAMENTE DENSAS QUE PODRÍAN OCULTAR ALGUNOS NÓDULOS PEQUEÑOS (MAMAS TIPO C).-
EN LA INCIDENCIA CC, REGIÓN EXTERNA, PLANO MEDIO DE LA MAMA IZQUIERDA, SE VISUALIZA UNA IMAGEN NODULAR REDONDEADA, ISODENSA, DE MÁRGENES OSCURECIDOS, DE 6 MM, LA CUAL REQUERIRÁ DE EVALUACIÓN ECOGRÁFICA.-
NO SE OBSERVAN  CALCIFICACIONES SOSPECHOSAS.-
SE EVIDENCIAN CALCIFICACIONES PUNTIFORMES AISLADAS EN AMBAS MAMAS.-
IMÁGENES NODULARES CON CARACTERES GANGLIONARES DE ASPECTO HABITUAL EN AMBAS REGIONES PECTOAXILARES.-
CONCLUSIÓN:
- MAMAS CON ÁREAS DENSAS.-
- IMAGEN NODULAR DE NATURALEZA A DETERMINAR EN MAMA IZQUIERDA.-
- CALCIFICACIONES CON CARACTERES BENIGNOS EN AMBAS MAMAS.-
- BI-RADS 0 (Según la ACR). Requerirá de estudio complementario.-
RECOMENDACIONES:
- SE SUGIERE ECOGRAFÍA MAMARIA PARA POSTERIOR RECATEGORIZACIÓN.-